Edad: 61 años
Motivo del estudio: Control
Historia familiar: No
Tratamiento hormonal: No
Última menstruación: hace 10 años
Hijos: 2

MAMOGRAFÍA DIGITALIZADA BILATERAL CRÁNEO-CAUDAL Y MEDIO LATERAL OBLÍCUAS
No se observan alteraciones cutáneas ni del pezón.
Las mamas se presentan heterogéneamente densas que podría ocultar algunos nódulos pequeños (mamas tipo c).
No se observan calcificaciones sospechosas.
Se visualizan calcificaciones redondeadas en la mama izquierda.
Imágenes nodulares con caracteres ganglionares en ambas regiones pectoaxilares.
CONCLUSIÓN:
- Mamas con áreas densas.
- Calcificaciones con caracteres benignos en la mama izquierda.
- BI-RADS ® 2 (según la ACR).
RECOMENDACIONES:
- Se sugiere correlación con ecografía mamaria debido al patrón mamográfico.